Edad: 48 años
Motivo: Control
Historia familiar: No
Terapia hormonal: No
Última menstruación: hace 4 meses
Hijos: 0

MAMOGRAFÍA DIGITAL BILATERAL CRÁNEO-CAUDAL Y MEDIO LATERAL OBLÍCUAS
NO SE OBSERVAN ALTERACIONES CUTÁNEAS NI DEL MAMELÓN.
LAS MAMAS SE PRESENTAN HETEROGÉNEAMENTE DENSAS Y CON PATRÓN MICRONODULAR (MAMAS TIPO C).
NO SE OBSERVAN CALCIFICACIONES SOSPECHOSAS.
SE VISUALIZAN CALCIFICACIONES PUNTIFORMES AISLADAS EN AMBAS MAMAS.
IMÁGENES NODULARES CON CARACTERES GANGLIONARES EN AMBAS REGIONES PECTOAXILARES.
SIN CAMBIOS SIGNIFICATIVOS CON RESPECTO A MAMOGRAFÍAS ANTERIORES REALIZADAS EN EL 2017 Y 2019 EN ESTE MISMO SERVICIO.
CONCLUSIÓN:
- MAMAS CON ÁREAS DENSAS Y PATRÓN MICRONODULAR.
- CALCIFICACIONES CON CARACTERES BENIGNOS EN AMBAS MAMAS.
- BI-RADS 2 (Según la ACR).
RECOMENDACIONES:
- SE SUGIERE CORRELACIÓN CON ECOGRAFÍA MAMARIA DEBIDO AL PATRÓN MAMOGRÁFICO.